Edad: 67 años
Motivo: Nódulo retroareolar izquierdo por mamografía
Historia familiar: Hermana(s)
Terapia hormonal: No
FUM: hace 24 años
Número de hijos: 5

MAMOGRAFÍA DIGITALIZADA BILATERAL CRÁNEO-CAUDAL Y MEDIO LATERAL OBLÍCUAS
No se observan alteraciones cutáneas ni del pezón.
Las mamas están compuestas por sectores dispersos de densidad fibroglandular (ACR tipo b).
En la región retroareolar de la mama izquierda, se visualiza una imagen nodular ovalada, isodensa y de márgenes oscurecidos, de 10 mm de diámetro mayor, ya delimitada en mamografías anteriores.
Se evidencian calcificaciones vasculares en ambas mamas y una calcificación redondeada en la mama derecha.
No se observan calcificaciones sospechosas de malignidad.
Imágenes nodulares con caracteres ganglionares en ambas regiones pectoaxilares.
CONCLUSIÓN Y VALORACIÓN:
- Imagen nodular retroareolar izquierda, de naturaleza a determinar.
- Calcificaciones con caracteres benignos en ambas mamas.
- BI-RADS ® 0 (según la ACR).
RECOMENDACIONES:
- Se sugiere ecografía mamaria para posterior recategorización